Edad: 52 años
Motivo: Control
Antecedentes familiares: No
Terapia hormonal: No
FUM: hace 7 años
Hijos: 5

MAMOGRAFÍA DIGITALIZADA BILATERAL CRÁNEO-CAUDAL Y MEDIO LATERAL OBLÍCUAS
NO SE OBSERVAN ALTERACIONES CUTÁNEAS NI DEL MAMELÓN.
LAS MAMAS SE PRESENTAN HETEROGÉNEAMENTE DENSAS QUE PODRÍA OCULTAR ALGUNOS NÓDULOS PEQUEÑOS (MAMAS TIPO C).
NO SE OBSERVAN CALCIFICACIONES SOSPECHOSAS.
SE VISUALIZA UNA CALCIFICACIÓN REDONDEADA AISLADA EN LA MAMA DERECHA.
LAS REGIONES PECTOAXILARES ABARCADAS SE PRESENTAN LIBRES.
CONCLUSIÓN:
- MAMAS CON ÁREAS DENSAS.
- CALCIFICACIÓN CON CARÁCTER BENIGNO EN LA MAMA DERECHA.
- BI-RADS 2 (Según la ACR).
RECOMENDACIONES:
- SE SUGIERE CORRELACIÓN CON ECOGRAFÍA MAMARIA DEBIDO AL PATRÓN MAMOGRÁFICO Y CONTROL MAMOGRÁFICO ANUAL.